Edad: 59 años
Motivo: Control
Historia familiar: Madre
Tratamiento hormonal: No
FUM: hace 7 años
Número de hijos: 3
MAMOGRAFÍA DIGITALIZADA BILATERAL CRÁNEO-CAUDAL Y MEDIO LATERAL OBLÍCUAS
No se observan alteraciones cutáneas ni del pezón.
Las mamas están compuestas por sectores dispersos de densidad fibroglandular, observándose mayor confluencia estromal en ambas regiones retroareolares (tipo b).
No se observan calcificaciones sospechosas.
Se evidencian calcificaciones vasculares incipientes y redondeadas aisladas en ambas mamas.
Imágenes nodulares con caracteres ganglionares en la región pectoaxilar izquierda.
Sin cambios significativos con respecto a mamografías anteriores.
CONCLUSIÓN:
- Calcificaciones con caracteres benignos en ambas mamas.
- Bi-rads 2 (según la ACR).
RECOMENDACIONES:
- Se sugiere correlación con ecografía mamaria y control mamográfico anual.